Edad: 44 años
Indicación: Primer control mamográfico
Antecedentes familiares: No
Tratamiento hormonal: No
FUM: el mes pasado
Número de hijos: 1
MAMOGRAFÍA DIGITAL BILATERAL CRÁNEO-CAUDAL Y MEDIO LATERAL OBLÍCUAS
NO SE OBSERVAN ALTERACIONES CUTÁNEAS. IMPRESIONA PEZÓN UMBILICADO BILATERAL.
LAS MAMAS SE PRESENTAN HETEROGÉNEAMENTE DENSAS QUE PODRÍA OCULTAR ALGUNOS NÓDULOS PEQUEÑOS (MAMAS TIPO C).
EN LA INCIDENCIA MLO, REGIÓN SUPERIOR, PLANO POSTERIOR DE LA MAMA IZQUIERDA, SE VISUALIZA UNA IMAGEN NODULAR OVALADA, ISODENSA, CIRCUSNCRITA, DE 8 MM DE DIÁMETRO MAYOR, LA CUAL REQUERIRÁ DE EVALUACIÓN ECOGRÁFICA.
NO SE OBSERVAN CALCIFICACIONES SOSPECHOSAS.
IMÁGENES NODULARES CON CARACTERES GANGLIONARES EN AMBAS REGIONES PECTOAXILARES.
CONCLUSIÓN:
- MAMAS CON ÁREAS DENSAS.
- IMAGEN NODULAR DE NATURALEZA A DETERMINAR EN MAMA IZQUIERDA.
- BI-RADS 0 (Según la ACR). Requerirá de estudio complementario.
RECOMENDACIONES:
- SE SUGIERE ECOGRAFÍA MAMARIA PARA POSTERIOR RECATEGORIZACIÓN.